EDAD: 69 años
INDICACIÓN: Mastectomía derecha por Cancer hace 9 meses
ANTECEDENTES FAMILIARES: No
TERAPIA HORMONAL: No
ÚLTIMA MENSTRUACIÓN: hace 17 años
NÚMERO DE HIJOS: 5
MAMOGRAFÍA DIGITALIZADA IZQUIERDA CRÁNEO-CAUDAL, MEDIO LATERAL OBLÍCUA Y LATERAL ESTRICTA
No se observan alteraciones cutáneas ni del pezón.
La mama está compuesta por tejido adiposo casi en su totalidad (ACR tipo a).
Se evidencian calcificaciones vasculares incipientes.
No se visualizan calcificaciones sospechosas de malignidad.
Imágenes nodulares con caracteres ganglionares en la región pectoaxilar.
No se cuenta con mamografía previa para informe comparativo.
Última ecografía mamaria con la que contamos informa mama izquierda ecográficamente normal y seroma en región pectoaxilar derecha.
IMPRESIÓN DIAGNÓSTICA Y VALORACIÓN:
- Calcificaciones con caracteres benignos.
- BI-RADS ® 2 (según la ACR).
RECOMENDACIONES:
- Se sugiere control anual.